EDAD: 49 años
MOTIVO DEL ESTUDIO: Control
HISTORIA FAMILIAR: No
TERAPIA HORMONAL: No
FUM: hace 3 años
HIJOS: 6

MAMOGRAFÍA DIGITAL BILATERAL CRÁNEO-CAUDAL Y MEDIO LATERAL OBLÍCUAS
NO SE OBSERVAN ALTERACIONES CUTÁNEAS NI DEL MAMELÓN.
LAS MAMAS SE PRESENTAN HETEROGÉNEAMENTE DENSAS QUE PODRÍA OCULTAR ALGUNOS NÓDULOS PEQUEÑOS (MAMAS TIPO C).
SE VISUALIZA ASIMETRÍA GLOBAL EN LA MAMA IZQUIERDA, LA CUAL PODRÍA CORRESPONDER A MAYOR CONFLUENCIA DE TEJIDO GLANDULAR, Y REQUERIRÁ DE EVALUACIÓN COMPLEMENTARIA.
NO SE OBSERVAN CALCIFICACIONES SOSPECHOSAS.
SE EVIDENCIAN CALCIFICACIONES PUNTIFORMES AISLADAS EN AMBAS MAMAS.
EN LA REGIÓN PECTOAXILAR DERECHA, SE OBSERVA TEJIDO GLANDULAR ESCASO, COMPATIBLE CON MAMA SUPERNUMERARIA TIPO IV (CLASIFICACIÓN DE KAJAVA).
IMÁGENES NODULARES CON CARACTERES GANGLIONARES EN AMBAS REGIONES PECTOAXILARES.
EN ESTUDIO ACTUAL LLAMA LA ATENCIÓN ASIMETRÍA GLOBAL DE DENSIDAD EN MAMA IZQUIERDA, NO DESCRITA EN MAMOGRAFÍA ANTERIOR DE FECHA 14-06-18.
CONCLUSIÓN:
- MAMAS CON ÁREAS DENSAS.
- ASIMETRÍA GLOBAL EN MAMA IZQUIERDA.
- CALCIFICACIONES CON CARACTERES BENIGNOS EN AMBAS MAMAS.
- IMAGEN SUGERENTE DE MAMA AXILAR DERECHA.
- BI-RADS 0 (Según la ACR). Requerirá de estudio complementario.
RECOMENDACIONES:
- SE SUGIERE ECOGRAFÍA MAMARIA PARA POSTERIOR RECATEGORIZACIÓN.